Edad: 57 años
Indicación: Control
Antecedentes familiares: Tía(s)
Terapia hormonal: No
FUM: hace 8 años
Número de hijos: 1

MAMOGRAFÍA DIGITAL BILATERAL CRÁNEO-CAUDAL Y MEDIO LATERAL OBLÍCUAS
NO SE OBSERVAN ALTERACIONES CUTÁNEAS NI DEL MAMELÓN.
LAS MAMAS SE PRESENTAN HETEROGÉNEAMENTE DENSAS QUE PODRÍA OCULTAR ALGUNOS NÓDULOS PEQUEÑOS (MAMAS TIPO C).
NO SE OBSERVAN CALCIFICACIONES SOSPECHOSAS.
SE VISUALIZAN CALCIFICACIONES PUNTIFORMES AISLADAS EN AMBAS MAMAS.
IMÁGENES NODULARES CON CARACTERES GANGLIONARES EN AMBAS REGIONES PECTOAXILARES.
AMBAS REGIONES PECTOAXILARES LIGERAMENTE PROMINENTES, A EXPENSAS DE TEJIDO ADIPOSO.
EN ESTUDIO ACTUAL NO EVIDENCIAMOS ÁREA DE ASIMETRÍA EN MAMA IZQUIERDA, DESCRITA EN MAMOGRAFÍA ANTERIOR REALIZADA EN FECHA 12-11-20.
ECOGRAFÍA MAMARIA DE FECHA 08-03-21 INFORMA MAMA AXILAR BILATERAL.
CONCLUSIÓN:
- MAMAS CON ÁREAS DENSAS.
- CALCIFICACIONES CON CARACTERES BENIGNOS EN AMBAS MAMAS.
- BI-RADS 2 (Según la ACR).
RECOMENDACIONES:
- SE SUGIERE CORRELACIÓN CON ECOGRAFÍA MAMARIA ACTUALIZADA DEBIDO AL PATRÓN MAMOGRÁFICO Y CONTROL MAMOGRÁFICO ANUAL.